Edad: 51 años
Indicación: Nódulo en mama izquierda - Control
Antecedentes familiares: No
Terapia hormonal: No
Última menstruación: hace 2 años
Hijos: 1
MAMOGRAFÍA DIGITALIZADA BILATERAL CRÁNEO-CAUDAL Y MEDIO LATERAL OBLÍCUAS
No se observan alteraciones cutáneas ni del pezón.
Las mamas se presentan heterogéneamente densas que podría ocultar algunos nódulos pequeños (mamas tipo c).
No se observan calcificaciones sospechosas.
Se visualizan calcificaciones redondeadas aisladas en ambas mamas.
Imágenes nodulares con caracteres ganglionares en ambas regiones pectoaxilares.
En estudio actual no logramos delimitar imagen nodular en mama izquierda, descrita en mamografía anterior.
CONCLUSIÓN:
- Mamas con áreas densas.
- Calcificaciones con caracteres benignos en ambas mamas.
- Bi-rads 2 (según la ACR).
RECOMENDACIONES:
- Se sugiere correlación con ecografía mamaria debido al patrón mamográfico y al antecedente de la paciente.